Edad: 49 años
Motivo del estudio: Mastalgia derecha - Control
Historia familiar: No
Terapia hormonal: No
FUM: el mes pasado
Número de hijos: 0
MAMOGRAFÍA DIGITAL BILATERAL CRÁNEO-CAUDAL Y MEDIO LATERAL OBLÍCUAS
NO SE OBSERVAN ALTERACIONES CUTÁNEAS NI DEL MAMELÓN.
LAS MAMAS SE PRESENTAN HETEROGÉNEAMENTE DENSAS QUE PODRÍA OCULTAR ALGUNOS NÓDULOS PEQUEÑOS (MAMAS TIPO C).
EN LA INCIDENCIA CC, REGIÓN INTERNA, PLANO MEDIO DE LA MAMA IZQUIERDA, SE VISUALIZA UN ÁREA DE ASIMETRÍA, DE ASPECTO NODULAR, DE 11 MM DE DIÁMETRO, LA CUAL REQUERIRÁ DE EVALUACIÓN COMPLEMENTARIA.
NO SE OBSERVAN CALCIFICACIONES SOSPECHOSAS.
SE EVIDENCIAN CALCIFICACIONES PUNTIFORMES AISLADAS EN AMBAS MAMAS.
IMÁGENES NODULARES CON CARACTERES GANGLIONARES, EN LA REGIÓN PECTOAXILAR IZQUIERDA.
CONCLUSIÓN:
- MAMAS CON ÁREAS DENSAS.
- ÁREA DE ASIMETRÍA DE ASPECTO NODULAR EN MAMA IZQUIERDA.
- CALCIFICACIONES CON CARACTERES BENIGNOS EN AMBAS MAMAS.
- BI-RADS 0 (Según la ACR). Requerirá de estudio complementario.
RECOMENDACIONES:
- SE SUGIERE ECOGRAFÍA MAMARIA PARA POSTERIOR RECATEGORIZACIÓN.